Edad: 59 años
Motivo del estudio: Control
Antecedentes familiares: No
Tratamiento hormonal: No
Última menstruación: hace 12 años
Número de hijos: 3
MAMOGRAFÍA DIGITALIZADA BILATERAL CRÁNEO-CAUDAL Y MEDIO LATERAL OBLÍCUAS
No se observan alteraciones cutáneas ni del pezón.
Las mamas están compuestas por tejido adiposo casi en su totalidad (ACR tipo a).
En el CSE, plano posterior de la mama derecha, se visualiza una imagen nodular ovalada, isodensa, circunscripta, de 6 mm de diámetro mayor, con caracteres de ganglio linfático intramamario.
Se evidencian calcificaciones vasculares incipientes en ambas mamas.
No se observan calcificaciones sospechosas de malignidad.
Imágenes nodulares con caracteres ganglionares, en ambas regiones pectoaxilares.
Sin cambios significativos con respecto a mamografía anterior.
CONCLUSIÓN:
- Imagen nodular con carácter de GLI en mama derecha.
- Calcificaciones con caracteres benignos en ambas mamas.
- BI-RADS ® 2 (según la ACR).
RECOMENDACIONES:
- Se sugiere control mamográfico anual.